Edad: 69 años
Motivo: Control
Antecedentes familiares: No
Tratamiento hormonal: No
FUM: hace 16 años
Número de hijos: 3

MAMOGRAFÍA DIGITALIZADA BILATERAL CRÁNEO-CAUDAL Y MEDIO LATERAL OBLÍCUAS
No se observan alteraciones cutáneas ni del pezón.
Las mamas están compuestas por sectores dispersos de densidad fibroglandular (ACR tipo b).
En ambas mamas impresionan algunas pequeñas opacidades nodulares ovaladas, isodensas y de márgenes oscurecidos, que miden entre 3 y 6 mm de diámetro mayor, no descritas en mamografía anterior.
No se visualizan calcificaciones sospechosas de malignidad.
Se evidencian calcificaciones vasculares en ambas mamas y una calcificación lineal gruesa en la región retroareolar de la mama derecha.
Imágenes nodulares con caracteres ganglionares en ambas regiones pectoaxilares.
CONCLUSIÓN Y VALORACIÓN:
- Opacidades nodulares en ambas, las del lado izquierdo, corresponderían, según ecografía mamaria previa, a formaciones quísticas, y las del lado derecho, no presentan traducción ecográfica.
- Calcificaciones con caracteres benignos en ambas mamas.
- BI-RADS ® 2 (según la ACR).
RECOMENDACIONES:
- Se sugiere correlación con ecografía mamaria actualizada y control mamográfico anual.